Edad: 45 años
Motivo: Control
Antecedentes familiares: Madre
Terapia hormonal: No
Última menstruación: hace más de 1 año
Número de hijos: 3

MAMOGRAFÍA DIGITAL BILATERAL CRÁNEO-CAUDAL Y MEDIO LATERAL OBLÍCUAS
NO SE OBSERVAN ALTERACIONES CUTÁNEAS NI DEL MAMELÓN.
LAS MAMAS ESTÁN COMPUESTAS POR SECTORES DISPERSOS DE DENSIDAD FIBROGLANDULAR (MAMAS TIPO B).
NO SE OBSERVAN CALCIFICACIONES SOSPECHOSAS.
LAS REGIONES PECTOAXILARES ABARCADAS SE PRESENTAN LIBRES.
CONCLUSIÓN:
- MAMOGRAFÍA DENTRO DE LOS PARÁMETROS NORMALES PARA LA EDAD DE LA PACIENTE.
- BI-RADS 1 (Según la ACR).
RECOMENDACIONES:
- SE SUGIERE CORRELACIÓN CON ECOGRAFÍA MAMARIA Y CONTROL MAMOGRÁFICO ANUAL.